EDAD: 51 años
MOTIVO DEL ESTUDIO: Biopsia de mama derecha por microcalcificaciones hace 7 años
HISTORIA FAMILIAR: No
TRATAMIENTO HORMONAL: No
ÚLTIMA MENSTRUACIÓN: hace 5 años
NÚMERO DE HIJOS: 2

MAMOGRAFÍA DIGITALIZADA BILATERAL CRÁNEO-CAUDAL Y MEDIO LATERAL OBLÍCUAS
Las mamas están compuestas por sectores dispersos de densidad fibroglandular (ACR tipo b).
En la unión de cuadrantes internos, plano posterior de la mama derecha, impresiona un área de distorsión de la arquitectura parenquimatosa, a correlacionar con antecedente quirúrgico.
No se visualizan calcificaciones sospechosas de malignidad.
Se evidencian calcificaciones puntiformes aisladas en ambas mamas.
Imágenes nodulares con caracteres ganglionares en ambas regiones pectoaxilares.
Sin cambios significativos con respecto a mamografía anterior.
Última ecografía mamaria con la que contamos informa cicatriz en mama derecha.
CONCLUSIÓN Y VALORACIÓN:
- Área de distorsión parenquimatosa en mama derecha, en probable relación a cambios posquirúrgicos.
- Calcificaciones con caracteres benignos en ambas mamas.
- BI-RADS ® 2 (según la ACR).
RECOMENDACIONES:
- Se sugiere control anual.